EDAD: 43 años
MOTIVO DEL ESTUDIO: Control
HISTORIA FAMILIAR: No
TRATAMIENTO HORMONAL: No
FUM: el mes pasado
HIJOS: 0

MAMOGRAFÍA DIGITALIZADA BILATERAL CRÁNEO-CAUDAL Y MEDIO LATERAL OBLÍCUAS
No se observan alteraciones cutáneas ni del pezón.
Las mamas están compuestas por sectores dispersos de densidad fibroglandular (ACR tipo b).
En el CSE, plano posterior de la mama derecha, impresiona un área de asimetría focal, no descrita en mamografía anterior, la cual podría corresponder a una superposición estromal, y requerirá de evaluación complementaria.
No se visualizan calcificaciones sospechosas.
Se evidencian calcificaciones puntiformes aisladas en ambas mamas.
Imágenes nodulares con caracteres ganglionares en ambas regiones pectoaxilares, algunos parcialmente delimitados.
CONCLUSIÓN:
- Área de asimetría focal en la mama derecha.
- Calcificaciones con caracteres benignos en ambas mamas.
- BI-RADS ® 0 (según la ACR).
RECOMENDACIONES:
- Se sugiere ecografía mamaria para posterior recategorización.